Edad: 41 años
Motivo: Nódulos en ambas mamas
Historia familiar: No
Tratamiento hormonal: No
FUM: este mes
Número de hijos: 1

MAMOGRAFÍA DIGITAL BILATERAL CRÁNEO-CAUDAL Y MEDIO LATERAL OBLÍCUAS
NO SE OBSERVAN ALTERACIONES CUTÁNEAS NI DEL PEZÓN.
LAS MAMAS SE PRESENTAN HETEROGÉNEAMENTE DENSAS QUE PODRÍA OCULTAR ALGUNOS NÓDULOS PEQUEÑOS (MAMAS TIPO C).
EN AMBAS MAMAS SE VISUALIZAN MÚLTIPLES OPACIDADES NODULARES OVALADAS, ISODENSAS, ALGUNAS CIRCUNSCRITAS Y OTRAS DE MÁRGENES OSCURECIDOS, LAS DE MEJOR DELIMITACIÓN Y MAYOR TAMAÑO SE UBICAN, UNA EN EL CII, PLANO ANTERIOR DE LA MAMA DERECHA, DE 18 MM DE DIÁMETRO MAYOR, Y LA OTRA, EN EL CSE, PLANO POSTERIOR DE LA MAMA IZQUIERDA, Y MIDE 11 MM DE DIÁMETRO MAYOR.
NO SE OBSERVAN CALCIFICACIONES SOSPECHOSAS.
SE EVIDENCIAN CALCIFICACIONES PUNTIFORMES AISLADAS EN AMBAS MAMAS.
IMÁGENES NODULARES CON CARACTERES GANGLIONARES EN AMBAS REGIONES PECTOAXILARES.
SIN CAMBIOS SIGNIFICATIVOS CON RESPECTO A MAMOGRAFÍA ANTERIOR.
CONCLUSIÓN:
- MAMAS CON ÁREAS DENSAS.
- OPACIDADES NODULARES DE NATURALEZA A DETERMINAR EN AMBAS MAMAS.
- CALCIFICACIONES CON CARACTERES BENIGNOS EN AMBAS MAMAS.
- BI-RADS 0 (Según la ACR). Requerirá de estudio complementario.
RECOMENDACIONES:
- SE SUGIERE ECOGRAFÍA MAMARIA PARA POSTERIOR RECATEGORIZACIÓN.